EDAD: 52 años
MOTIVO DEL ESTUDIO: Control
HISTORIA FAMILIAR: No
TRATAMIENTO HORMONAL: No
ÚLTIMA MENSTRUACIÓN: hace 6 años
HIJOS: 3
MAMOGRAFÍA DIGITAL BILATERAL CRÁNEO-CAUDAL Y MEDIO LATERAL OBLÍCUAS
NO SE OBSERVAN ALTERACIONES CUTÁNEAS NI DEL MAMELÓN.
LAS MAMAS SE PRESENTAN HETEROGÉNEAMENTE DENSAS QUE PODRÍAN OCULTAR ALGUNOS NÓDULOS PEQUEÑOS (MAMAS TIPO C).
EN LA INCIDENCIA CC, REGIÓN INTERNA, PLANO SUPERFICIAL DE LA MAMA DERECHA, SE VISUALIZA UNA IMAGEN NODULAR REDONDEADA, ISODENSA, CIRCUNSCRITA, DE 6 MM DE DIÁMETRO, LA CUAL SEGÚN LA ECTOSCOPÍA CORRESPONDERÍA A NEVUS CUTÁNEO.
NO SE OBSERVAN CALCIFICACIONES SOSPECHOSAS.
SE EVIDENCIAN CALCIFICACIONES PUNTIFORMES AISLADAS EN AMBAS MAMAS.
LAS REGIONES PECTOAXILARES ABARCADAS SE PRESENTAN LIBRES.
SIN CAMBIOS SIGNIFICATIVOS CON RESPECTO A MAMOGRAFÍAS ANTERIORES REALIZADAS EN EL 2017, 2018 Y 2019.
CONCLUSIÓN:
- MAMAS CON ÁREAS DENSAS.
- CALCIFICACIONES CON CARACTERES BENIGNOS EN AMBAS MAMAS.
- BI-RADS 2 (Según la ACR).-
RECOMENDACIONES:
- SE SUGIERE ECOGRAFÍA MAMARIA DEBIDO AL PATRÓN MAMOGRÁFICO.